Edad: 30 años
Motivo del estudio: Primer control mamográfico
Historia familiar: No
Tratamiento hormonal: No
Última menstruación: este mes
Número de hijos: 0

MAMOGRAFÍA DIGITALIZADA BILATERAL CRÁNEO-CAUDAL Y MEDIO LATERAL OBLÍCUAS
NO SE OBSERVAN ALTERACIONES CUTÁNEAS NI DEL PEZÓN.
LAS MAMAS ESTÁN COMPUESTAS POR SECTORES DISPERSOS DE DENSIDAD FIBROGLANDULAR (MAMAS TIPO B).
NO SE OBSERVAN CALCIFICACIONES SOSPECHOSAS.
LAS REGIONES PECTOAXILARES ABARCADAS SE PRESENTAN LIBRES.
CONCLUSIÓN:
- MAMOGRAFÍA DENTRO DE LOS PARÁMETROS NORMALES PARA LA EDAD DE LA PACIENTE.
- BI-RADS 1 (Según la ACR).
RECOMENDACIONES:
- SE SUGIERE CONTROLES SEGÚN CRITERIO DEL MÉDICO TRATANTE.